Edad: 62 años
Motivo: Control
Antecedentes familiares: Hermana(s)
Tratamiento hormonal: No
FUM: hace 24 años
Hijos: 3
MAMOGRAFÍA DIGITALIZADA BILATERAL CRÁNEO-CAUDAL Y MEDIO LATERAL OBLÍCUAS
No se observan alteraciones cutáneas ni del pezón.
Las mamas se presentan heterogéneamente densas que podrían ocultar algunos nódulos pequeños (ACR tipo c).
No se visualizan calcificaciones sospechosas de malignidad.
Se evidencian calcificaciones vasculares incipientes en ambas mamas.
Imagen nodular con carácter ganglionar en la región pectoaxilar izquierda.
CONCLUSIÓN Y VALORACIÓN:
- Mamas con áreas densas.
- Calcificaciones con caracteres benignos en ambas mamas.
Ecografía mamaria previa informa quiste simple en mama izquierda.
- BI-RADS ® 2 (según la ACR).
RECOMENDACIONES:
- Se sugiere control anual.